Edad: 40 años
Motivo: Primer control mamográfico
Historia familiar: No
Terapia hormonal: No
Última menstruación: este mes
Hijos: 1

MAMOGRAFÍA DIGITALIZADA BILATERAL CRÁNEO-CAUDAL Y MEDIO LATERAL OBLÍCUAS
NO SE OBSERVAN ALTERACIONES CUTÁNEAS NI DEL PEZÓN.
LAS MAMAS SE PRESENTAN HETEROGÉNEAMENTE DENSAS QUE PODRÍA OCULTAR ALGUNOS NÓDULOS PEQUEÑOS (MAMAS TIPO C).
EN LA INCIDENCIA MLO, REGIÓN SUPERIOR, PLANO POSTERIOR DE LA MAMA DERECHA, IMPRESIONA UN ÁREA DE ASIMETRÍA, LA CUAL REQUERIRÁ DE EVALUACIÓN COMPLEMENTARIA.
NO SE OBSERVAN CALCIFICACIONES SOSPECHOSAS.
IMÁGENES NODULARES CON CARACTERES GANGLIONARES EN AMBAS REGIONES PECTOAXILARES.
CONCLUSIÓN:
- MAMAS CON ÁREAS DENSAS.
- ÁREA DE ASIMETRÍA EN LA MAMA DERECHA.
- BI-RADS 0 (Según la ACR). Requerirá de estudio complementario.
RECOMENDACIONES:
- SE SUGIERE ECOGRAFÍA MAMARIA PARA POSTERIOR RECATEGORIZACIÓN.